Edad: 55 años
Motivo del estudio: Control
Antecedentes familiares: Tía(s)
Tratamiento hormonal: No
FUM: hace 5 años

MAMOGRAFÍA DIGITAL BILATERAL CRÁNEO-CAUDAL Y MEDIO LATERAL OBLÍCUAS
NO SE OBSERVAN ALTERACIONES CUTÁNEAS NI DEL MAMELÓN.
LAS MAMAS ESTÁN COMPUESTAS POR SECTORES DISPERSOS DE DENSIDAD FIBROGLANDULAR (MAMAS TIPO B).
NO SE OBSERVAN CALCIFICACIONES SOSPECHOSAS.
SE VISUALIZAN CALCIFICACIONES VASCULARES INCIPIENTES, REDONDEADAS Y PUNTIFORMES AISLADAS EN AMBAS MAMAS.
IMÁGENES NODULARES CON CARACTERES GANGLIONARES EN LA REGIÓN PECTOAXILAR DERECHA.
CONCLUSIÓN:
- CALCIFICACIONES CON CARACTERES BENIGNOS EN AMBAS MAMAS.
- BI-RADS 2 (Según la ACR).
RECOMENDACIONES:
- SE SUGIERE CONTROLES HABITUALES.